Edad: 41 años
Motivo del estudio: Mastectomía izquierda por Cancer
Historia familiar: Madre
Terapia hormonal: No
FUM: este mes
Número de hijos: 0

MAMOGRAFÍA DIGITAL DERECHA CRÁNEO-CAUDAL, MEDIO LATERAL OBLÍCUA Y LATERAL ESTRICTA
La mama se presenta heterogéneamente densa, lo que podría ocultar algunos nódulos pequeños (mama tipo c).
Se observa llamativo engrosamiento cutáneo, asociado a engrosamiento trabecular difuso, en probable relación a edema.
No se observan calcificaciones sospechosas.
Imágenes nodulares con caracteres ganglionares, en la región pectoaxilar.
CONCLUSIÓN:
- Mama con áreas densas.
- Imagen sugerente de proceso inflamatorio de etiología a determinar.
- BI-RADS ® 0 (según la ACR).
RECOMENDACIONES:
- Se sugiere ecografía mamaria para posterior recategorización.